Edad: 67 años
Motivo del estudio: Control
Historia familiar: No
Terapia hormonal: No
Última menstruación: hace 20 años
Número de hijos: 3
MAMOGRAFÍA DIGITAL BILATERAL CRÁNEO-CAUDAL Y MEDIO LATERAL OBLÍCUAS
LAS MAMAS ESTÀN COMPUESTAS POR SECTORES DISPERSOS DE DENSIDAD FIBROGLANDULAR (MAMAS TIPO B).
EN LA UNIÓN DE CUADRANTES SUPERIORES DE LA MAMA IZQUIERDA, SE OBSERVA RETRACCIÓN Y ENGROSAMIENTO CUTÁNEO ASOCIADO A UN ÀREA DE DISTORSIÓN DE LA ARQUITECTURA PARENQUIMATOSA, A CORRELACIONAR CON ANTECEDENTE QUIRÙRGICO DE LA PACIENTE.
EN LA UNIÓN DE CUADRANTES INFERIORES, PLANO ANTERIOR DE LA MAMA DERECHA, SE OBSERVA UNA CALCIFICACIÒN GROSERA, ASOCIADA A UNA IMAGEN NODULAR, COMPATIBLE CON FIBROADENOMA INVOLUTIVO CALCIFICADO.
EN AMBAS MAMAS SE VISUALIZAN ALGUNAS CALCIFICACIONES REDONDEADAS Y PUNTIFORMES AISLADAS Y UNA ANULAR EN LA MAMA IZQUIERDA, CON CARÀCTER DE QUISTE OLEOSO.
IMÁGENES NODULARES CON CARACTERES GANGLIONARES DE ASPECTO HABITUAL, EN LA REGIÓN PECTOAXILAR IZQUIERDA.-
CONCLUSIÓN:
- ÁREA DE DISTORSIÒN PARENQUIMATOSA EN MAMA IZQUIERDA EN RELACIÓN A CX ANTERIOR.-
- IMAGEN COMPATIBLE CON FIBROADENOMA CALCIFICADO EN MAMA DERECHA.-
- CALCIFICACIONES CON CARACTERES BENIGNOS EN AMBAS MAMAS.-
- BI-RADS 2 (Según la ACR).
RECOMENDACIONES:
- SE SUGIERE CORRELACIÓN CON ECOGRAFÌA MAMARIA Y CONTROL ANUAL.